EDAD: 72 años
MOTIVO: Control
ANTECEDENTES FAMILIARES: No
TRATAMIENTO HORMONAL: No
FUM: hace 22 años
NÚMERO DE HIJOS: 4
MAMOGRAFÍA DIGITALIZADA BILATERAL CRÁNEO-CAUDAL Y MEDIO LATERAL OBLÍCUAS
No se observan alteraciones cutáneas ni del pezón.
Las mamas están compuestas por sectores dispersos de densidad fibroglandular (mamas tipo b).
En la región retroareolar de la mama izquierda, se visualiza una pequeña imagen nodular redondeada, isodensa, circunscrita, de 5 mm de diámetro, no delimitada en mamografía anterior.
No se observan calcificaciones sospechosas.
Se evidencian calcificaciones vasculares incipientes y redondeadas aisladas en ambas mamas.
Imágenes nodulares con caracteres ganglionares, en ambas regiones pectoaxilares.
CONCLUSIÓN:
- Imagen nodular de naturaleza a determinar en la mama izquierda.
- Calcificaciones con caracteres benignos en ambas mamas.
- Bi-rads 0 (según la ACR). Requerirá de estudio complementario.
RECOMENDACIONES:
- Se sugiere ecografía mamaria para posterior recategorización.